Edad: 44 años
Indicación: Control
Historia familiar: No
Tratamiento hormonal: No
Hijos: 3
MAMOGRAFÍA DIGITALIZADA BILATERAL CRÁNEO-CAUDAL Y MEDIO LATERAL OBLÍCUAS
No se observan alteraciones cutáneas ni del pezón.
Las mamas se presentan heterogéneamente densas que podría ocultar algunos nódulos pequeños (ACR tipo c).
En ambas mamas impresionan algunas opacidades nodulares ovaladas, isodensas y de márgenes oscurecidos, que miden entre 3 y 6 mm de diámetro mayor.
No se observan calcificaciones sospechosas.
Imágenes nodulares con caracteres ganglionares en ambas regiones pectoaxilares.
CONCLUSIÓN:
- Mamas con áreas densas.
- Opacidades nodulares de naturaleza a determinar en ambas mamas.
- BI-RADS ® 0 (según la ACR).
RECOMENDACIONES:
- Se sugiere ecografía mamaria para posterior recategorización.